Edad: 70 años
Indicación: Control
Antecedentes familiares: No
Tratamiento hormonal: No
FUM: hace 35 años
Hijos: 6
MAMOGRAFÍA DIGITALIZADA BILATERAL CRÁNEO-CAUDAL Y MEDIO LATERAL OBLÍCUAS
No se observan alteraciones cutáneas ni del pezón.
Las mamas están compuestas por sectores dispersos de densidad fibroglandular (mamas tipo b).
En la región retroareolar de la mama derecha, impresionan algunas imágenes densas tubulares, que convergen hacia el pezón, con caracteres de ectasias ductales.
En la unión de cuadrantes externos, plano medio de la mama izquierda, se visualiza una imagen nodular ovalada, hiperdensa, circunscrita, de 6 mm de diámetro mayor, con una calcificación asociada, ya delimitada en mamografía anterior.
No se observan calcificaciones sospechosas.
Se evidencian calcificaciones vasculares en ambas mamas.
Imágenes nodulares con caracteres ganglionares en ambas regiones pectoaxilares.
CONCLUSIÓN:
- Imágenes compatibles con dilataciones ductales en mama derecha.
- Imagen nodular con carácter de fibroadenoma calcificado en mama izquierda.
- Calcificaciones con caracteres benignos en ambas mamas.
- Bi-rads 2 (según la ACR).
RECOMENDACIONES:
- Se sugiere correlación con ecografía mamaria y control mamográfico anual.